Edad: 51 años
Motivo del estudio: Control
Antecedentes familiares: No
Tratamiento hormonal: T4
FUM: el mes pasado
Número de hijos: 2

MAMOGRAFÍA DIGITAL BILATERAL CRÁNEO-CAUDAL Y MEDIO LATERAL OBLÍCUAS
NO SE OBSERVAN ALTERACIONES CUTÁNEAS NI DEL MAMELÓN.
LAS MAMAS ESTÁN COMPUESTAS POR SECTORES DISPERSOS DE DENSIDAD FIBROGLANDULAR (TIPO B).
NO SE OBSERVAN CALCIFICACIONES SOSPECHOSAS.
SE VISUALIZAN CALCIFICACIONES PUNTIFORMES AISLADAS EN AMBAS MAMAS.
IMÁGENES NODULARES CON CARACTERES GANGLIONARES EN LA REGIÓN PECTOAXILAR DERECHA.
AMBAS REGIONES PECTOAXILARES PROMINENTES, A EXPENSAS DE TEJIDO ADIPOSO.
SIN CAMBIOS SIGNIFICATIVOS CON RESPECTO A MAMOGRAFÍA ANTERIOR DE FECHA 27-10-17.
CONCLUSIÓN:
- CALCIFICACIONES CON CARACTERES BENIGNOS EN AMBAS MAMAS.
- BI-RADS 2 (Según la ACR).
RECOMENDACIONES:
- SE SUGIERE CONTROL MAMOGRÁFICO ANUAL.